Edad: 66 años
Indicación: Control
Historia familiar: No
Terapia hormonal: No
FUM: hace 19 años

MAMOGRAFÍA DIGITALIZADA BILATERAL CRÁNEO-CAUDAL Y MEDIO LATERAL OBLÍCUAS
No se observan alteraciones cutáneas ni del pezón.
Las mamas están compuestas por tejido adiposo casi en su totalidad (ACR tipo a).
Se evidencian calcificaciones vasculares incipientes y puntiformes aisladas en ambas mamas.
No se visualizan calcificaciones sospechosas de malignidad.
Imágenes nodulares con caracteres ganglionares, en la región pectoaxilar derecha.
IMPRESIÓN DIAGNÓSTICA Y VALORACIÓN:
- Calcificaciones con caracteres benignos en ambas mamas.
- BI-RADS ® 2 (según la ACR).
RECOMENDACIONES:
- Se sugiere control mamográfico anual.